Edad: 43 años
Motivo del estudio: Control
Antecedentes familiares: No
Tratamiento hormonal: No
FUM: este mes
Hijos: 2
MAMOGRAFÍA DIGITALIZADA BILATERAL CRÁNEO-CAUDAL Y MEDIO LATERAL OBLÍCUAS
No se observan alteraciones cutáneas ni del pezón.
Las mamas están compuestas por sectores dispersos de densidad fibroglandular (mamas tipo b).
No se observan calcificaciones sospechosas.
Se visualizan calcificaciones puntiformes aisladas en ambas mamas.
Imágenes nodulares con caracteres ganglionares en ambas regiones pectoaxilares.
En estudio actual no logramos delimitar imagen nodular en mama derecha, descrita en mamografía anterior.
CONCLUSIÓN:
- Calcificaciones con caracteres benignos en ambas mamas.
Ecografía mamaria previa informa imagen mixta en mama derecha y ectasia ductal bilateral. BI-RADS ® 0 (según la ACR).
RECOMENDACIONES:
- Se sugiere correlación con ecografía mamaria actualizada y controles según criterio del médico tratante.